Edad: 51 años
Motivo: Control
Historia familiar: No
Terapia hormonal: No
Última menstruación: hace 5 años
Hijos: 3

MAMOGRAFÍA DIGITALIZADA BILATERAL CRÁNEO-CAUDAL Y MEDIO LATERAL OBLÍCUAS
No se observan alteraciones cutáneas ni del pezón.
Las mamas se presentan heterogéneamente densas en ambas regiones retroareolares, que podría ocultar algunos nódulos pequeños, el resto de las dos mamas se compone principalmente de tejido adiposo (ACR tipo c).
Se evidencian calcificaciones vasculares incipientes en ambas mamas.
No se visualizan calcificaciones sospechosas de malignidad.
Las regiones pectoaxilares abarcadas se presentan libres.
No se cuenta con estudios previos para informe comparativo.
CONCLUSIÓN Y VALORACIÓN:
- Mamas con áreas densas.
- Calcificaciones con caracteres benignos en ambas mamas.
- BI-RADS ® 2 (según la ACR).
RECOMENDACIONES:
- Se sugiere correlación con ecografía mamaria debido al patrón mamográfico y control mamográfico anual.